EDAD: 43 años
MOTIVO: Control
HISTORIA FAMILIAR: No
TERAPIA HORMONAL: No
FUM: el mes pasado
NÚMERO DE HIJOS: 3
MAMOGRAFÍA DIGITAL BILATERAL CRÁNEO-CAUDAL Y MEDIO LATERAL OBLÍCUAS
NO SE OBSERVAN ALTERACIONES CUTÁNEAS NI DEL MAMELÓN.
LAS MAMAS SE PRESENTAN HETEROGÉNEAMENTE DENSAS QUE PODRÍAN OCULTAR ALGUNOS NÓDULOS PEQUEÑOS (MAMAS TIPO C).
EN AMBAS MAMAS IMPRESIONAN ALGUNAS OPACIDADES NODULARES OVALADAS, ISODENSAS Y DE MÁRGENES OSCURECIDOS, QUE MIDEN ENTRE 4 Y 7 MM DE DIÁMETRO MAYOR.
NO SE OBSERVAN CALCIFICACIONES SOSPECHOSAS.
SE VISUALIZAN CALCIFICACIONES PUNTIFORMES AISLADAS EN AMBAS MAMAS.
IMÁGENES NODULARES CON CARACTERES GANGLIONARES, EN AMBAS REGIONES PECTOAXILARES.
SIN CAMBIOSSIGNIFICATIVOS CON RESPECTO A MAMOGRAFÍA ANTERIOR REALIZADA EN FECHA 01-02-21 EN ESTE MISMO SERVICIO.
CONCLUSIÓN:
- MAMAS CON ÁREAS DENSAS.
- IMÁGENES NODULARES DE NATURALEZA A DETERMINAR EN AMBAS MAMAS.
- CALCIFICACIONES CON CARACTERES BENIGNOS EN AMBAS MAMAS.
- BI-RADS 0 (Según la ACR). Requerirá de estudio complementario.
RECOMENDACIONES:
- SE SUGIERE ECOGRAFÍA MAMARIA PARA POSTERIOR RECATEGORIZACIÓN Y CONTROLES SEGÚN CRITERIO DEL MÉDICO TRATANTE.